Edad: 58 años
Motivo del estudio: Control
Antecedentes familiares: Prima(s)
Tratamiento hormonal: No
Última menstruación: hace 12 años
Hijos: 2
MAMOGRAFÍA DIGITAL BILATERAL CRÁNEO-CAUDAL Y MEDIO LATERAL OBLÍCUAS
NO SE OBSERVAN ALTERACIONES CUTÁNEAS NI DEL MAMELÓN.
LAS MAMAS ESTÁN COMPUESTAS POR SECTORES DISPERSOS DE DENSIDAD FIBROGLANDULAR (MAMAS TIPO B).
EN EL PLANO MEDIO DE AMBAS MAMAS, SE VISUALIZAN DOS PEQUEÑAS IMÁGENES NODULARES OVALADAS, ISODENSAS, CIRCUNSCRITAS, AMBAS CON PROYECCIÓN PERIFÉRICA, UNA EN EL CSE DE LA MAMA DERECHA, DE 5 MM Y LA OTRA, EN EL CSI DE LA MAMA IZQUIERDA, DE 4 MM DE DIÁMETRO MAYOR LAS CUALES, SEGÚN LA ECTOSCOPÍA, CORRESPONDERÍAN A NEVUS CUTÁNEO.
NO SE OBSERVAN CALCIFICACIONES SOSPECHOSAS.
SE EVIDENCIAN CALCIFICACIONES PUNTIFORMES AISLADAS EN AMBAS MAMAS.
LAS REGIONES PECTOAXILARES ABARCADAS SE PRESENTAN LIBRES.
AMBAS REGIONES PECTOAXILARES PROMINENTES, A EXPENSAS DE TEJIDO ADIPOSO
SIN CAMBIOS SIGNIFICATIVOS CON RESPECTO A MAMOGRAFÍAS ANTERIORES REALIZADAS EN EL 2019 Y 2020 EN ESTE MISMO SERVICIO.
CONCLUSIÓN:
- CALCIFICACIONES CON CARACTERES BENIGNOS EN AMBAS MAMAS.
- BI-RADS 2 (Según la ACR).
RECOMENDACIONES:
- SE SUGIERE CORRELACIÓN CON ECOGRAFÍA MAMARIA Y CONTROL MAMOGRÁFICO ANUAL.